EDAD: 61 años
MOTIVO DEL ESTUDIO: Control
HISTORIA FAMILIAR: Hermana(s)
TRATAMIENTO HORMONAL: No
FUM: hace 15 años
NÚMERO DE HIJOS: 4

MAMOGRAFÍA DIGITALIZADA BILATERAL CRÁNEO-CAUDAL Y MEDIO LATERAL OBLÍCUAS
No se observan alteraciones cutáneas ni del pezón.
Las mamas están compuestas por tejido adiposo casi en su totalidad (mamas tipo a).
En la incidencia MLO, región superior, plano posterior de la mama derecha, se visualiza una imagen nodular ovalada, isodensa, circunscripta, de 5 mm de diámetro mayor, con caracteres de ganglio linfático intramamario.
No se observan calcificaciones sospechosas.
Se evidencia una calcificación redondeada aislada en la mama izquierda.
Imágenes nodulares con caracteres ganglionares, en ambas regiones pectoaxilares.
Sin cambios significativos con respecto a mamografía anterior.
CONCLUSIÓN:
- Imagen nodular con carácter de GLI en mama derecha.
- Calcificación con carácter benigno en la mama izquierda.
- Bi-rads 2 (según la ACR).
RECOMENDACIONES:
- Se sugiere control mamográfico anual.